EDAD: 70 años
INDICACIÓN: Primer control mamográfico
ANTECEDENTES FAMILIARES: No
TRATAMIENTO HORMONAL: No
ÚLTIMA MENSTRUACIÓN: hace 25 años
NÚMERO DE HIJOS: 3
MAMOGRAFÍA DIGITAL BILATERAL CRÁNEO-CAUDAL Y MEDIO LATERAL OBLÍCUAS
NO SE OBSERVAN ALTERACIONES CUTÁNEAS NI DEL MAMELÓN.
LAS MAMAS ESTÁN COMPUESTAS POR SECTORES DISPERSOS DE DENSIDAD FIBROGLANDULAR (MAMAS TIPO B).
EN LA INCIDENCIA CC, REGIÓN EXTERNA, PLANO MEDIO DE LA MAMA IZQUIERDA, IMPRESIONA UN ÁREA DE ASIMETRÍA, SUGERENTE DE ESTUDIO COMPLEMENTARIO.
NO SE OBSERVAN CALCIFICACIONES SOSPECHOSAS.
SE VISUALIZAN CALCIFICACIONES PUNTIFORMES AISLADAS EN AMBAS MAMAS.
LAS REGIONES PECTOAXILARES ABARCADAS SE PRESENTAN LIBRES.
CONCLUSIÓN:
- ÁREA DE ASIMETRÍA EN MAMA IZQUIERDA.
- CALCIFICACIONES CON CARACTERES BENIGNOS EN AMBAS MAMAS.
- BI-RADS 0 (Según la ACR). Requerirá de estudio complementario.
RECOMENDACIONES:
- SE SUGIERE ECOGRAFÍA MAMARIA PARA POSTERIOR RECATEGORIZACIÓN.